Edad: 46 años
Indicación: Primer control mamográfico
Historia familiar: Abuela(s)
Terapia hormonal: No
FUM: el mes pasado
Número de hijos: 1
MAMOGRAFÍA DIGITAL BILATERAL CRÁNEO-CAUDAL Y MEDIO LATERAL OBLÍCUAS
NO SE OBSERVAN ALTERACIONES CUTÁNEAS NI DEL MAMELÓN.
LAS MAMAS SE PRESENTAN HETEROGÉNEAMENTE DENSAS QUE PODRÍA OCULTAR ALGUNOS NÓDULOS PEQUEÑOS (MAMAS TIPO C).
NO SE OBSERVAN CALCIFICACIONES SOSPECHOSAS.
SE VISUALIZAN CALCIFICACIONES PUNTIFORMES AISLADAS EN AMBAS MAMAS.
EN AMBAS REGIONES PECTOAXILARES IMPRESIONA ESTROMA MAMARIO ESCASO, COMPATIBLE CON MAMA SUPERNUMERARIA TIPO IV (CLASIFICACIÓN DE KAJABA).
IMÁGENES NODULARES CON CARACTERES GANGLIONARES EN AMBAS REGIONES PECTOAXILARES.
CONCLUSIÓN:
- MAMAS CON ÁREAS DENSAS.
- CALCIFICACIONES CON CARACTERES BENIGNOS EN AMBAS MAMAS.
- IMAGEN SUGERENTE DE MAMA AXILAR BILATERAL.
- BI-RADS 2 (Según la ACR).
RECOMENDACIONES:
- SE SUGIERE CORRELACIÓN CON ECOGRAFÍA MAMARIA DEBIDO AL PATRÓN MAMOGRÁFICO.